Edad: 44 años
Motivo: Primer control mamográfico
Antecedentes familiares: Hermana(s)
Tratamiento hormonal: ACO
FUM: este mes
Número de hijos: 2
MAMOGRAFÍA DIGITAL BILATERAL CRÁNEO-CAUDAL Y MEDIO LATERAL OBLÍCUAS
NO SE OBSERVAN ALTERACIONES CUTÁNEAS NI DEL MAMELÓN.
LAS MAMAS SON MUY DENSAS, LO QUE DISMINUYE LA SENSIBILIDAD MAMOGRÁFICA (MAMAS TIPO D).
EN AMBAS MAMAS IMPRESIONAN ALGUNAS OPACIDADES NODULARES OVALADAS, ISODENSAS Y DE MÁRGENES OSCURECIDOS, LA DE MAYOR TAMAÑO Y MEJOR DELIMITACIÓN SE UBICA EN LA REGIÓN RETROAREOLAR DE LA MAMA DERECHA, Y MIDE 11 MM DE DIÁMETRO MAYOR.
NO SE OBSERVAN CALCIFICACIONES SOSPECHOSAS.
SE VISUALIZAN CALCIFICACIONES REDONDEADAS AISLADAS EN AMBAS MAMAS.
IMÁGENES NODULARES CON CARACTERES GANGLIONARES, EN AMBAS REGIONES PECTOAXILARES.
CONCLUSIÓN:
- MAMAS DENSAS.
- OPACIDADES NODULARES DE NATURALEZA A DETERMINAR EN AMBAS MAMAS.
- CALCIFICACIONES CON CARACTERES BENIGNOS EN AMBAS MAMAS.
- BI-RADS 0 (Según la ACR). Requerirá de estudio complementario.
RECOMENDACIONES:
- SE SUGIERE ECOGRAFÍA MAMARIA PARA POSTERIOR RECATEGORIZACIÓN.